Edad: 57 años
Motivo: Control
Antecedentes familiares: Hermana(s)
Terapia hormonal: T4
Última menstruación: hace 19 años
Número de hijos: 3
MAMOGRAFÍA DIGITALIZADA BILATERAL CRÁNEO-CAUDAL Y MEDIO LATERAL OBLÍCUAS
No se observan alteraciones cutáneas ni del pezón.
Las mamas están compuestas por sectores dispersos de densidad fibroglandular (ACR tipo b).
En la incidencia MLO, unión de cuadrantes, plano posterior de la mama izquierda, impresiona un área de asimetría, de aspecto nodular, la cual requerirá de evaluación complementaria.
No se visualizan calcificaciones sospechosas de malignidad.
Imágenes nodulares con caracteres ganglionares en ambas regiones pectoaxilares.
No se cuenta con estudios anteriores para informe comparativo.
CONCLUSIÓN Y VALORACIÓN:
- Asimetría nodular en mama izquierda.
- BI-RADS ® 0 (según la ACR).
RECOMENDACIONES:
- Se sugiere ecografía mamaria para posterior recategorización.